Edad: 56 años
Indicación: Reducción mamaria
Historia familiar: No
Tratamiento hormonal: No
FUM: hace 9 años
Número de hijos: 0

MAMOGRAFÍA DIGITAL BILATERAL CRÁNEO-CAUDAL Y MEDIO LATERAL OBLÍCUAS
LAS MAMAS ESTÁN COMPUESTAS POR SECTORES DISPERSOS DE DENSIDAD FIBROGLANDULAR, OBSERVÁNDOSE MAYOR CONFLUENCIA ESTROMAL EN AMBAS REGIONES RETROAREOLARES (MAMAMAS TIPO B).
SE OBSERVA RETRACCIÓN CUTÁNEA PERIAREOLAR BILATERAL, CON DISTORSIÓN DE LA ARQUITECTURA PARENQUIMATOSA RETROAREOLAR EN AMBAS MAMAS, A CORRELACIONAR CON ANTECEDENTE QUIRÚRGICO.
EN AMBAS MAMAS IMPRESIONAN ALGUNAS OPACIDADES NODULARES OVALADAS, ISODENSAS Y DE MÁRGENES OSCURECIDOS, QUE MIDEN ENTRE 3 Y 5 MM DE DIÁMETRO MAYOR.
NO SE OBSERVAN CALCIFICACIONES SOSPECHOSAS.
SE EVIDENCIAN CALCIFICACIONES REDONDEADAS Y PUNTIFORMES AISLADAS EN AMBAS MAMAS.
LAS REGIONES PECTOAXILARES ABARCADAS SE PRESENTAN LIBRES.
SIN CAMBIOS SIGNIFICATIVOS CON RESPECTO A MAMOGRAFÍA ANTERIOR REALIZADA EN FECHA 13-04-21 EN ESTE MISMO SERVICIO.
CONCLUSIÓN:
- ÁREA DE DISTORSIÓN PARENQUIMATOSA BILATERAL, EN PROBABLE RELACIÓN A CAMBIOS POSQUIRÚRGICOS.
- OPACIDADES NODULARES DE NATURALEZA A DETERMINAR EN AMBAS MAMAS.
- CALCIFICACIONES CON CARACTERES BENIGNOS EN AMBAS MAMAS.
- BI-RADS 0 (Según la ACR). Requerirá de estudio complementario.
RECOMENDACIONES:
- SE SUGIERE ECOGRAFÍA MAMARIA PARA POSTERIOR RECATEGORIZACIÓN.